Edad: 48 años
Motivo del estudio: Control
Historia familiar: No
Tratamiento hormonal: No
Última menstruación: hace 2 meses
Número de hijos: 2

MAMOGRAFÍA DIGITALIZADA BILATERAL CRÁNEO-CAUDAL Y MEDIO LATERAL OBLÍCUAS
No se observan alteraciones cutáneas ni del pezón.
Las mamas se presentan heterogéneamente densas que podría ocultar algunos nódulos pequeños (ACR tipo c).
En ambas mamas se visualizan múltiples imágenes nodulares ovaladas, isodensas, algunas circunscritas y otras de márgenes oscurecidos, que miden entre 3 y 15 mm de diámetro mayor, las cuales requerirán de evaluación ecográfica complementaria.
Se evidencian calcificaciones puntiformes aisladas en ambas mamas.
No se observan calcificaciones sospechosas de malignidad.
Imágenes nodulares con caracteres ganglionares en ambas regiones pectoaxilares.
No se cuenta con estudios previos para informe comparativo.
CONCLUSIÓN Y VALORACIÓN:
- Mamas con áreas densas.
- Imágenes nodulares de naturaleza a determinar en ambas mamas.
- Calcificaciones con caracteres benignos en ambas mamas.
- BI-RADS ® 0 (según la ACR).
RECOMENDACIONES:
- Se sugiere ecografía mamaria para posterior recategorización.